Edad: 52 años
Motivo: Control
Antecedentes familiares: No
Tratamiento hormonal: No
FUM: hace más de 1 año
Número de hijos: 2

MAMOGRAFÍA DIGITALIZADA BILATERAL CRÁNEO-CAUDAL Y MEDIO LATERAL OBLÍCUAS
No se observan alteraciones cutáneas ni del pezón.
Las mamas se presentan heterogéneamente densas que podrían ocultar algunos nódulos pequeños (ACR tipo c).
En la incidencia MLO, región superior, plano profundo de la mama derecha, se visualiza parcialmente un área de asimetría, de aspecto nodular, la cual requerirá de evaluación complementaria.
No se visualizan calcificaciones sospechosas de malignidad.
Imágenes nodulares con caracteres ganglionares en ambas regiones pectoaxilares.
No se cuenta con estudios previos para informe comparativo.
IMPRESIÓN DIAGNÓSTICA Y VALORACIÓN:
- Mamas con áreas densas.
- Área de asimetría de aspecto nodular en la mama derecha.
- BI-RADS ® 0 (según la ACR).
RECOMENDACIONES:
- Se sugiere ecografía mamaria para posterior recategorización.